Edad: 70 años
Motivo: Control
Antecedentes familiares: No
Terapia hormonal: No
FUM: hace 35 años
Número de hijos: 2
MAMOGRAFÍA DIGITAL BILATERAL CRÁNEO-CAUDAL Y MEDIO LATERAL OBLÍCUAS
NO SE OBSERVAN ALTERACIONES CUTÁNEAS NI DEL MAMELÓN.
LAS MAMAS ESTÁN COMPUESTAS POR SECTORES DISPERSOS DE DENSIDAD FIBROGLANDULAR (MAMAS TIPO B).
EN EL CSE, PLANO MEDIO DE AMBAS MAMAS, SE VISUALIZAN DOS IMÁGENES NODULARES OVALADAS, ISODENSAS, CIRCUNSCRITAS, LA DEL LADO DERECHO MIDE 5 MM Y LA DEL IZQUIERDO 6 MM DE DIÁMETRO MAYOR, CON CARACTERES DE GANGLIOS LINFÁTICOS INTRAMAMARIOS.
NO SE OBSERVAN CALCIFICACIONES SOSPECHOSAS.
SE EVIDENCIAN CALCIFICACIONES PUNTIFORMES AISLADAS EN AMBAS MAMAS.
IMÁGENES NODULARES CON CARACTERES GANGLIONARES EN AMBAS REGIONES PECTOAXILARES.
SIN CAMBIOS SIGNIFICATIVOS CON RESPECTO A MAMOGRAFÍA ANTERIOR REALIZADA EL 14-09-19 EN ESTE MISMO SERVICIO.
CONCLUSIÓN:
- IMÁGENES NODULARES CON CARACTERES DE GLI EN AMBAS MAMAS.
- CALCIFICACIONES CON CARACTERES BENIGNOS EN AMBAS MAMAS.
- BI-RADS 2 (Según la ACR).
RECOMENDACIONES:
- SE SUGIERE CONTROL MAMOGRÁFICO ANUAL.